Edad: 72 años
Motivo del estudio: Proceso inflamatorio peri pezón izquierdo
Antecedentes familiares: No
Terapia hormonal: No
FUM: hace 29 años
Hijos: 6

MAMOGRAFÍA DIGITALIZADA BILATERAL CRÁNEO-CAUDAL Y MEDIO LATERAL OBLÍCUAS
No se observan alteraciones cutáneas ni del pezón.
Las mamas están compuestas por sectores dispersos de densidad fibroglandular (ACR tipo b).
No se observan calcificaciones sospechosas.
Se visualizan calcificaciones vasculares y puntiformes aisladas en ambas mamas.
Imágenes nodulares con caracteres ganglionares en ambas regiones pectoaxilares.
CONCLUSIÓN:
- Calcificaciones con caracteres benignos en ambas mamas.
- BI-RADS ® 2 (según la ACR).
RECOMENDACIONES:
- Se sugiere correlación con ecografía mamaria debido al antecedente de la paciente y control mamográfico anual.